Edad: 52 años
Indicación: Mastopexia bilateral
Historia familiar: No
Terapia hormonal: No
Última menstruación: hace 11 años
Número de hijos: 4

MAMOGRAFÍA DIGITALIZADA BILATERAL CRÁNEO-CAUDAL Y MEDIO LATERAL OBLÍCUAS
Las mamas se presentan heterogéneamente densas que podría ocultar algunos nódulos pequeños (ACR tipo c).
No se visualizan calcificaciones sospechosas de malignidad.
Se evidencian calcificaciones redondeadas aisladas en ambas mamas.
Imágenes nodulares con caracteres ganglionares en ambas regiones pectoaxilares.
En ambas regiones periareolares impresiona ligera retracción y engrosamiento cutáneo, con distorsión de la arquitectura parenquimatosa, a correlacionar con antecedente quirúrgico de la paciente.
Sin cambios significativos con respecto a mamografía anterior.
CONCLUSIÓN Y VALORACIÓN:
- Mamas con áreas densas.
- Calcificaciones con caracteres benignos en ambas mamas.
- BI-RADS ® 2 (según la ACR).
RECOMENDACIONES:
- Se sugiere correlación con ecografía mamaria debido al patrón mamográfico.